EDAD: 43 años
MOTIVO DEL ESTUDIO: Nódulo sólido en mama derecha
ANTECEDENTES FAMILIARES: No
TRATAMIENTO HORMONAL: No
FUM: este mes
HIJOS: 1

MAMOGRAFÍA DIGITALIZADA BILATERAL CRÁNEO-CAUDAL Y MEDIO LATERAL OBLÍCUAS
No se observan alteraciones cutáneas ni del pezón.
Las mamas se presentan heterogéneamente densas que podría ocultar algunos nódulos pequeños (ACR tipo c).
En ambas mamas impresionan algunas imágenes nodulares ovaladas, isodensas y de márgenes oscurecidos, la de mejor delimitación se ubica en el CSE, plano anterior de la mama derecha, y mide 10 mm de diámetro mayor, ya visualizadas en mamografía anterior.
No se observan calcificaciones sospechosas.
Se evidencian calcificaciones puntiformes aisladas en ambas mamas.
Imágenes nodulares con caracteres ganglionares en ambas regiones pectoaxilares.
CONCLUSIÓN:
- Mamas con áreas densas.
- Calcificaciones con caracteres benignos en ambas mamas.
- Imágenes nodulares en ambas mamas, las cuales, según ecografía mamaria previa, corresponderían a quistes simples bilaterales y a formación nodular sólida conocida y ya biopsiada en mama derecha.
- BI-RADS ® 2 (según la ACR).
RECOMENDACIONES:
- Se sugiere control anual.